Edad: 52 años
Indicación: Primer control mamográfico
Historia familiar: No
Tratamiento hormonal: No
FUM: hace 2 años
Hijos: 3
MAMOGRAFÍA DIGITALIZADA BILATERAL CRÁNEO-CAUDAL Y MEDIO LATERAL OBLÍCUAS
NO SE OBSERVAN ALTERACIONES CUTÁNEAS NI DEL PEZÓN.
LAS MAMAS ESTÁN COMPUESTAS POR TEJIDO ADIPOSO CASI EN SU TOTALIDAD, OBSERVÁNDOSE RESTOS DE TEJIDO GLANDULAR EN AMBAS REGIONES RETROAREOLARES (MAMAS TIPO A).
NO SE OBSERVAN CALCIFICACIONES SOSPECHOSAS.
SE EVIDENCIAN CALCIFICACIONES REDONDEADAS AISLADAS EN AMBAS MAMAS.
IMÁGENES NODULARES CON CARACTERES GANGLIONARES EN AMBAS REGIONES PECTOAXILARES.
CONCLUSIÓN:
- CALCIFICACIONES CON CARACTERES BENIGNOS EN AMBAS MAMAS.
- BI-RADS 2 (Según la ACR).
RECOMENDACIONES:
- SE SUGIERE CONTROL MAMOGRÁFICO ANUAL.